Edad: 53 años
Motivo: Control
Antecedentes familiares: No
Tratamiento hormonal: No
Última menstruación: hace 7 años
Hijos: 2

MAMOGRAFÍA DIGITAL BILATERAL CRÁNEO-CAUDAL Y MEDIO LATERAL OBLÍCUAS
NO SE OBSERVAN ALTERACIONES CUTÁNEAS NI DEL MAMELÓN.
LAS MAMAS ESTÁN COMPUESTAS POR SECTORES DISPERSOS DE DENSIDAD FIBROGLANDULAR (MAMAS TIPO B).
EN LA INCIDENCIA CC, REGIÓN EXTERNA, PLANO POSTERIOR DE LA MAMA DERECHA, SE VISUALIZA UN ÁREA DE ASIMETRÍA, LA CUAL PODRÍA CORRESPONDER A UNA SUPERPOSICIÓN ESTROMAL, Y REQUERIRÁ DE ESTUDIO COMPLEMENTARIO.
NO SE OBSERVAN CALCIFICACIONES SOSPECHOSAS.
SE EVIDENCIAN CALCIFICACIONES PUNTIFORMES AISLADAS EN AMBAS MAMAS.
IMÁGENES NODULARES CON CARACTERES GANGLIONARES EN AMBAS REGIONES PECTOAXILARES.
CONCLUSIÓN:
- ÁREA DE ASIMETRÍA EN MAMA DERECHA.
- CALCIFICACIONES CON CARACTERES BENIGNOS EN AMBAS MAMAS.
- BI-RADS 0 (Según la ACR). Requerirá de estudio complementario.
RECOMENDACIONES:
- SE SUGIERE ECOGRAFÍA MAMARIA PARA POSTERIOR RECATEGORIZACIÓN.